EDAD: 37 años
INDICACIÓN: Primer control mamográfico
HISTORIA FAMILIAR: Prima(s)
TRATAMIENTO HORMONAL: No
ÚLTIMA MENSTRUACIÓN: este mes
HIJOS: 1

MAMOGRAFÍA DIGITALIZADA BILATERAL CRÁNEO-CAUDAL Y MEDIO LATERAL OBLÍCUAS
No se observan alteraciones cutáneas ni del pezón.
Las mamas están compuestas por sectores dispersos de densidad fibroglandular, observándose mayor confluencia estromal en ambas regiones retroareolares (ACR tipo b).
No se visualizan calcificaciones sospechosas de malignidad.
Las regiones pectoaxilares abarcadas se presentan libres.
No se cuenta con estudios previos para informe comparativo.
CONCLUSIÓN Y VALORACIÓN:
- Mamografía dentro de los parámetros normales para la edad de la paciente.
- BI-RADS ® 1 (según la ACR).
RECOMENDACIONES:
- Se sugiere correlación con ecografía mamaria y controles según criterio del médico tratante.